Edad: 37 años
Motivo: Primer control mamográfico
Historia familiar: No
Tratamiento hormonal: No
FUM: este mes
Hijos: 0

MAMOGRAFÍA DIGITALIZADA BILATERAL CRÁNEO-CAUDAL Y MEDIO LATERAL OBLÍCUAS
NO SE OBSERVAN ALTERACIONES CUTÁNEAS NI DEL PEZÓN.
LAS MAMAS ESTÁN COMPUESTAS POR SECTORES DISPERSOS DE DENSIDAD FIBROGLANDULAR (MAMAS TIPO B).
NO SE OBSERVAN CALCIFICACIONES SOSPECHOSAS.
IMÁGENES NODULARES CON CARACTERES GANGLIONARES EN AMBAS REGIONES PECTOAXILARES.
CONCLUSIÓN:
- MAMOGRAFÍA DENTRO DE LOS PARÁMETROS NORMALES PARA LA EDAD DE LA PACIENTE.
- BI-RADS 1 (Según la ACR).
RECOMENDACIONES:
- SE SUGIERE CONTROLES SEGÚN CRITERIO DEL MÉDICO TRATANTE.